Edad: 67 años
Indicación: Control
Historia familiar: No
Tratamiento hormonal: No
FUM: hace 21 años
Hijos: 5

MAMOGRAFÍA DIGITAL BILATERAL CRÁNEO-CAUDAL Y MEDIO LATERAL OBLÍCUAS
NO SE OBSERVAN ALTERACIONES CUTÁNEAS NI DEL PEZÓN.
LAS MAMAS SE PRESENTAN HETEROGÉNEAMENTE DENSAS QUE PODRÍA OCULTAR ALGUNOS NÓDULOS PEQUEÑOS (MAMAS TIPO C).
EN EL CSE, PLANO MEDIO DE LA MAMA DERECHA, SE VISUALIZAN DOS IMÁGENES NODULARES OVALADAS, ISODENSAS, CIRCUNSCRITAS, DE 4 Y 6 MM DE DIÁMETRO MAYOR. OTRA IMAGEN DE SIMILARES CARÁCTERÍSTICAS SE OBSERVA EN EL CSI, PLANO POSTERIOR DE LA MAMA IZQUIERDA Y MIDE 5 MM DE DIÁMETRO MAYOR, TODAS CON CARACTERES DE GANGLIOS LINFÁTICOS INTRAMAMARIOS.
EN AMBAS MAMAS IMPRESIONAN ALGUNAS OPACIDADES NODULARES OVALDAS, ISODENSAS Y DE MÁRGENES OSCURECIDOS, QUE MIDEN ENTRE 4 Y 6 MM DE DIÁMETRO MAYOR, NO DELIMITADAS EN MAMOGRAFÍAS ANTERIORES.
NO SE OBSERVAN CALCIFICACIONES SOSPECHOSAS.
SE EVIDENCIAN CALCIFICACIONES REDONDEADAS AISLADAS EN AMBAS MAMAS.
IMÁGENES NODULARES CON CARACTERES GANGLIONARES EN AMBAS REGIONES PECTOAXILARES.
CONCLUSIÓN:
- MAMAS CON ÁREAS DENSAS.
- IMÁGENES NODULARES CON CARACTERES DE GLI EN AMBAS MAMAS.
- OPACIDADES NODULARES DE NATURALEZA A DETERMINAR EN AMBAS MAMAS.
- CALCIFICACIONES CON CARACTERES BENIGNOS EN AMBAS MAMAS.
- BI-RADS 0 (Según la ACR). Requerirá de estudio complementario.
RECOMENDACIONES:
- SE SUGIERE ECOGRAFÍA MAMARIA PARA POSTERIOR RECATEGORIZACIÓN.